Edad: 44 años
Indicación: Control
Antecedentes familiares: Tía(s)
Terapia hormonal: No
FUM: el mes pasado
Hijos: 3

MAMOGRAFÍA DIGITALIZADA BILATERAL CRÁNEO-CAUDAL Y MEDIO LATERAL OBLÍCUAS
No se observan alteraciones cutáneas ni del pezón.
Las mamas se presentan heterogéneamente densas que podría ocultar algunos nódulos pequeños (mamas tipo c).
No se observan calcificaciones sospechosas.
Se visualizan calcificaciones puntiformes aisladas en ambas mamas.
Imágenes nodulares visualizados parcialmente, con caracteres ganglionares. en ambas regiones pectoaxilares.
Sin cambios significativos con respecto a mamografía anterior.
CONCLUSIÓN:
- Mamas con áreas densas.
- Calcificaciones con caracteres benignos en ambas mamas.
Ecografía mamaria previa informa quiste simple aislado en mama izquierda.
- Bi-rads 2 (según la ACR).
RECOMENDACIONES:
- Se sugiere correlación con ecografía mamaria actualizada.